Edad: 68 años
Motivo: Primer control mamográfico
Historia familiar: No
Tratamiento hormonal: No
Última menstruación: hace 15 años
Hijos: 6
MAMOGRAFÍA DIGITALIZADA BILATERAL CRÁNEO-CAUDAL Y MEDIO LATERAL OBLÍCUAS
No se observan alteraciones cutáneas ni del pezón.
Las mamas están compuestas por tejido adiposo casi en su totalidad (ACR tipo a).
Se evidencian calcificaciones vasculares y redondeadas aisladas en ambas mamas.
No se visualizan calcificaciones sospechosas de malignidad.
Imágenes nodulares con caracteres ganglionares, en ambas regiones pectoaxilares.
No se cuenta con mamografía previa para informe comparativo.
Ecografía mamaria con la que contamos informa mamas ecográficamente normales.
IMPRESIÓN DIAGNÓSTICA Y VALORACIÓN:
- Calcificaciones con caracteres benignos en ambas mamas.
- BI-RADS ® 2 (según la ACR).
RECOMENDACIONES:
- Se sugiere control mamográfico anual.